Edad: 42 años
Motivo del estudio: Primer control mamográfico
Antecedentes familiares: No
Tratamiento hormonal: No
Última menstruación: este mes
Número de hijos: 0

MAMOGRAFÍA DIGITALIZADA BILATERAL CRÁNEO-CAUDAL Y MEDIO LATERAL OBLÍCUAS
No se observan alteraciones cutáneas ni del pezón.
Las mamas se presentan heterogéneamente densas que podrían ocultar algunos nódulos pequeños (mamas tipo c).
No se observan calcificaciones sospechosas.
Se visualizan calcificaciones redondeadas aisladas en ambas mamas.
Imágenes nodulares visualizados parcialmente, con caracteres ganglionares, en la región pectoaxilar izquierda.
CONCLUSIÓN:
- Mamas con áreas densas.
- Calcificaciones con caracteres benignos en ambas mamas.
- Bi-rads 2 (según la ACR).
RECOMENDACIONES:
- Se sugiere correlación con ecografía mamaria debido al patrón mamográfico.